Edad: 55 años
Motivo del estudio: Control
Antecedentes familiares: No
Terapia hormonal: No
FUM: hace 15 años
Hijos: 2

MAMOGRAFÍA DIGITALIZADA BILATERAL CRÁNEO-CAUDAL Y MEDIO LATERAL OBLÍCUAS
NO SE OBSERVAN ALTERACIONES CUTÁNEAS NI DEL PEZÓN.
LAS MAMAS ESTÁN COMPUESTAS POR SECTORES DISPERSOS DE DENSIDAD FIBROGLANDULAR (MAMAS TIPO B).
NO SE OBSERVAN CALCIFICACIONES SOSPECHOSAS.
SE VISUALIZAN CALCIFICACIONES PUNTIFORMES AISLADAS EN AMBAS MAMAS.
IMÁGENES NODULARES CON CARACTERES GANGLIONARES EN LA REGIÓN PECTOAXILAR DERECHA.
OBS: EN LA INCIDENCIAS DEL LADO IZQUIERDO SE EVIDENCIAN MÚLTIPLES IMÁGENES DENSAS LINEALES Y PUNTIFORMES, QUE CORRESPONDERÍAN A DEFECTOS ARTEFACTUALES.
CONCLUSIÓN:
- CALCIFICACIONES CON CARACTERES BENIGNOS EN AMBAS MAMAS.
- BI-RADS 2 (Según la ACR).
RECOMENDACIONES:
- SE SUGIERE CORRELACIÓN CON ECOGRAFÍA MAMARIA Y CONTROL MAMOGRÁFICO ANUAL.